EDAD: 56 años
MOTIVO: Control
ANTECEDENTES FAMILIARES: Prima(s)
TERAPIA HORMONAL: No
FUM: hace 3 años
HIJOS: 1

MAMOGRAFÍA DIGITAL BILATERAL CRÁNEO-CAUDAL Y MEDIO LATERAL OBLÍCUAS
NO SE OBSERVAN ALTERACIONES CUTÁNEAS NI DEL MAMELÓN.
LAS MAMAS ESTÁN COMPUESTAS POR SECTORES DISPERSOS DE DENSIDAD FIBROGLANDULAR (MAMAS TIPO B).
NO SE OBSERVAN CALCIFICACIONES SOSPECHOSAS.
SE VISUALIZAN CALCIFICACIONES VASCULARES INCIPIENTES EN AMBAS MAMAS, DOS CALCIFICACIONES REDONDEADAS, UNA EN CADA MAMA Y UNA CALCIFICACIÓN GROSERA EN LA MAMA DERECHA.
IMÁGENES NODULARES CON CARACTERES GANGLIONARES EN AMBAS REGIONES PECTOAXILARES.
SIN CAMBIOS SIGNIFICATIVOS CON RESPECTO A MAMOGRAFÍA ANTERIOR REALIZADA EL 12-05-21 EN ESTE MISMO SERVICIO.
CONCLUSIÓN:
- CALCIFICACIONES CON CARACTERES BENIGNOS EN AMBAS MAMAS.
- BI-RADS 2 (Según la ACR).
RECOMENDACIONES:
- SE SUGIERE CONTROL MAMOGRÁFICO ANUAL.